Edad: 68 años
Motivo: Control
Historia familiar: No
Terapia hormonal: No
FUM: hace 23 años
Hijos: 4

MAMOGRAFÍA DIGITAL BILATERAL CRÁNEO-CAUDAL Y MEDIO LATERAL OBLÍCUAS
NO SE OBSERVAN ALTERACIONES CUTÁNEAS NI DEL MAMELÓN.
LAS MAMAS ESTÁN COMPUESTAS POR SECTORES DISPERSOS DE DENSIDAD FIBROGLANDULAR (MAMAS TIPO B).
EN AMBAS MAMAS IMPRESIONAN ALGUNAS IMÁGENES NODULARES OVALADAS, ISODENSAS Y DE MÁRGENES OSCURECIDOS, LA DE MAYOR TAMAÑO Y MEJOR DELIMITACIÓN SE UBICA EN LA UNIÓN DE CUADRANTES SUPERIORES, PLANO MEDIO DE LA MAMA IZQUIERDA, Y MIDE 10 MM DE DIÁMETRO MAYOR.
NO SE OBSERVAN CALCIFICACIONES SOSPECHOSAS.
SE EVIDENCIAN CALCIFICACIONES REDONDEADAS AISLADAS EN AMBAS MAMAS.
IMÁGENES NODULARES CON CARACTERES GANGLIONARES EN AMBAS REGIONES PECTOAXILARES.
AMBAS REGIONES PECTOAXILARES PROMINENTES, A EXPENSAS DE TEJIDO ADIPOSO.
CONCLUSIÓN:
- IMÁGENES NODULARES DE NATURALEZA A DETERMINAR EN AMBAS MAMAS.
- CALCIFICACIONES CON CARACTERES BENIGNOS EN AMBAS MAMAS.
- BI-RADS 0 (Según la ACR).
RECOMENDACIONES:
- SE SUGIERE ECOGRAFÍA MAMARIA PARA POSTERIOR RECATEGORIZACIÓN.